Edad: 83 años
Motivo: Control
Historia familiar: No
Terapia hormonal: No
Última menstruación: hace 33 años
Hijos: 3
MAMOGRAFÍA DIGITALIZADA BILATERAL CRÁNEO-CAUDAL Y MEDIO LATERAL OBLÍCUAS
No se observan alteraciones cutáneas ni del pezón.
Las mamas están compuestas por sectores dispersos de densidad fibroglandular (ACR tipo b).
Se evidencian calcificaciones anulares en ambas mamas y dos calcificaciones groseras, una en el CSE, plano medio de la mama derecha, y la otra, en la región retroareolar de la mama izquierda, esta última con imagen nodular asociada, compatibles con fibroadenomas involutivos calcificados, sin modificaciones con respecto a mamografía anterior.
No se visualizan calcificaciones sospechosas de malignidad.
Imágenes nodulares con caracteres ganglionares en ambas regiones pectoaxilares.
CONCLUSIÓN Y VALORACIÓN:
- Imágenes compatibles con fibroadenomas calcificados en ambas mamas.
- Calcificaciones con caracteres benignos en ambas mamas.
Última ecografía mamaria con la que contamos informa nódulos sólidos y quiste simple en mama izquierda. BI-RADS ® 2 (según la ACR).
RECOMENDACIONES:
- Se sugiere correlación con ecografía mamaria actualizada y control mamográfico anual.